EDAD: 59 años
INDICACIÓN: Control
ANTECEDENTES FAMILIARES: No
TRATAMIENTO HORMONAL: No
ÚLTIMA MENSTRUACIÓN: hace 11 años
NÚMERO DE HIJOS: 3

MAMOGRAFÍA DIGITALIZADA BILATERAL CRÁNEO-CAUDAL Y MEDIO LATERAL OBLÍCUAS
No se observan alteraciones cutáneas ni del pezón.
Las mamas están compuestas por sectores dispersos de densidad fibroglandular (ACR tipo b).
No se visualizan calcificaciones sospechosas de malignidad.
Se evidencian calcificaciones puntiformes aisladas en ambas mamas.
Las regiones pectoaxilares abarcadas se presentan libres.
Sin cambios significativos con respecto a mamografías anteriores.
CONCLUSIÓN Y VALORACIÓN:
- Calcificaciones con caracteres benignos en ambas mamas.
- BI-RADS ® 2 (según la ACR).
RECOMENDACIONES:
- Se sugiere control anual.